Edad: 56 años
Motivo del estudio: Control
Historia familiar: No
Terapia hormonal: No
Última menstruación: hace 4 años
Número de hijos: 4
MAMOGRAFÍA DIGITALIZADA BILATERAL CRÁNEO-CAUDAL Y MEDIO LATERAL OBLÍCUAS
No se observan alteraciones cutáneas ni del pezón.
Las mamas se presentan heterogéneamente densas que podría ocultar algunos nódulos pequeños (ACR tipo c).
En ambas mamas impresionan algunas áreas de asimetrías, de aspecto nodular, una de ellas, en la mama izquierda, con calcificación asociada.
No se visualizan calcificaciones sospechosas de malignidad.
Se evidencian calcificaciones puntiformes aisladas en ambas mamas.
Imágenes nodulares con caracteres ganglionares en la región pectoaxilar derecha.
No se cuenta con estudios previos para informe comparativo.
CONCLUSIÓN Y VALORACIÓN:
- Mamas con áreas densas.
- Asimetrías nodulares en ambas mamas.
- Calcificaciones con caracteres benignos en ambas mamas.
- BI-RADS ® 0 (según la ACR).
RECOMENDACIONES:
- Se sugiere ecografía mamaria para posterior recategorización.